EDAD: 50 años
MOTIVO: Screening
HISTORIA FAMILIAR: No
TRATAMIENTO HORMONAL: No
ÚLTIMA MENSTRUACIÓN: hace 11 años
HIJOS: 5
MAMOGRAFÍA DIGITAL BILATERAL CRÁNEO-CAUDAL Y MEDIO LATERAL OBLÍCUAS
No se observan alteraciones cutáneas ni del pezón.
Las mamas están compuestas por tejido adiposo casi en su totalidad (ACR tipo a).
No se logra apreciar nódulos, asimetrías ni distorsión de la arquitectura parenquimatosa.
No se visualizan calcificaciones sospechosas de malignidad.
En la región pectoaxilar izquierda impresiona estroma mamario, compatible con mama supernumeraria Tipo IV (clasificación de Kajava).
Las regiones pectoaxilares abarcadas se presentan libres.
No se cuenta con estudios anteriores para informe comparativo.
IMPRESIÓN DIAGNÓSTICA Y VALORACIÓN:
- Imagen sugerente de mama axilar izquierda.
- BI-RADS ® 1 (según la ACR).
RECOMENDACIONES:
- Se sugiere control mamográfico anual.